Edad: 41 años
Indicación: Nódulos en mama izquierda
Antecedentes familiares: Tía(s)
Tratamiento hormonal: No
FUM: este mes
Hijos: 1
MAMOGRAFÍA DIGITALIZADA BILATERAL CRÁNEO-CAUDAL Y MEDIO LATERAL OBLÍCUAS
No se observan alteraciones cutáneas ni del pezón.
Las mamas se presentan heterogéneamente densas que podría ocultar algunos nódulos pequeños (ACR tipo c).
En ambas mamas impresionan algunas opacidades nodulares ovaladas, isodensas y de márgenes oscurecidos, las de mayor tamaño y mejor delimitación de ubican en la unión de cuadrantes externos y en el CSE, plano posterior de la mama izquierda, midiendo aproximadamente 15 y 20 mm de diámetro mayor respectivamente.
No se visualizan calcificaciones sospechosas de malignidad.
Se evidencian calcificaciones redondeadas aisladas en ambas mamas.
Imágenes nodulares con caracteres ganglionares en ambas regiones pectoaxilares.
No se cuenta con estudios previos para informe comparativo.
CONCLUSIÓN Y VALORACIÓN:
- Mamas con áreas densas.
- Opacidades nodulares de naturaleza a determinar en ambas mamas.
- Calcificaciones con caracteres benignos en ambas mamas.
- BI-RADS ® 0 (según la ACR).
RECOMENDACIONES:
- Se sugiere ecografía mamaria para posterior recategorización.